Edad: 49 años
Motivo del estudio: Cirugía de ambas mamas por nódulos
Antecedentes familiares: Hermana(s)
Tratamiento hormonal: Mirena
FUM: este mes
Número de hijos: 2

MAMOGRAFÍA DIGITALIZADA BILATERAL CRÁNEO-CAUDAL Y MEDIO LATERAL OBLÍCUAS
Las mamas se presentan heterogéneamente densas que podría ocultar algunos nódulos pequeños (ACR tipo c).
En ambas mamas impresionan algunas áreas de asimetrías, de aspecto nodular, las cuales requerirán de evaluación ecográfica complementaria.
Se evidencian calcificaciones anulares aisladas en ambas mamas.
No se visualizan calcificaciones sospechosas de malignidad.
Imágenes nodulares con caracteres ganglionares, en ambas regiones pectoaxilares.
No se cuenta con estudios previos para informe comparativo.
IMPRESIÓN DIAGNOSTICA Y VALORACIÓN:
- Mamas con áreas densas.
- Asimetrías nodulares bilaterales.
- Calcificaciones con caracteres benignos en ambas mamas.
- BI-RADS ® 0 (según la ACR). Requerirá de estudio complementario.
RECOMENDACIONES:
- Se sugiere correlación con ecografía mamaria para posterior recategorización.